Edad: 63 años
Motivo del estudio: Control
Historia familiar: Hermana(s)
Tratamiento hormonal: No
FUM: hace 18 años
Número de hijos: 0

MAMOGRAFÍA DIGITAL BILATERAL CRÁNEO-CAUDAL Y MEDIO LATERAL OBLÍCUAS
LAS MAMAS ESTÁN COMPUESTAS POR SECTORES DISPERSOS DE DENSIDAD FIBROGLANDULAR, OBSERVÁNDOSE MAYOR CONFLUENCIA ESTROMAL EN AMBAS REGIONES RETROAREOLARES (MAMAS TIPO B).
EN LA REGIÓN PERIAREOLAR IZQUIERDA SE OBSERVA RETRACCIÓN Y ENGROSAMIENTO CUTÁNEO, CON LIGERA DISTORSIÓN DE LA ARQUITECTURA PARENQUIMATOSA A ESE NIVEL, A CORRELACIONAR CON ANTECEDENTE QUIRÚRGICO DE LA PACIENTE.
NO SE EVIDENCIAN CALCIFICACIONES SOSPECHOSAS.
SE VISUALIZAN CALCIFICACIONES VASCULARES INCIPIENTES Y PUNTIFORMES AISLADAS EN AMBAS MAMAS.
IMÁGENES NODULARES CON CARACTERES GANGLIONARES EN AMBAS REGIONES PECTOAXILARES.
CONCLUSIÓN:
- ÁREA DE DISTORSIÓN PARENQUIMATOSA EN MAMA IZQUIERDA, EN PROBABLE RELACIÓN CON CIRUGÍA ANTERIOR.
- CALCIFICACIONES CON CARACTERES BENIGNOS EN AMBAS MAMAS.
- BI-RADS 2 (Según la ACR).
RECOMENDACIONES:
- SE SUGIERE CORRELACIÓN CON ECOGRAFÍA MAMARIA Y CONTROLES HABITUALES.